INDICACIÓN: Control
HISTORIA FAMILIAR: Prima(s)
TERAPIA HORMONAL: No
HIJOS: 3

MAMOGRAFÍA DIGITALIZADA BILATERAL CRÁNEO-CAUDAL Y MEDIO LATERAL OBLÍCUAS
Las mamas se presentan heterogéneamente densas que podría ocultar algunos nódulos pequeños (ACR tipo c).
En ambas mamas impresionan múltiples pequeñas opacidades nodulares ovaladas, isodensas y de márgenes oscurecidos, que miden entre 3 y 5 mm de diámetro mayor.
No se visualizan calcificaciones sospechosas de malignidad.
Se evidencian calcificaciones redondeadas difusas en ambas mamas.
En ambas regiones pectoaxilares impresiona estroma mamario, más marcado del lado izquierdo, compatible con mama supernumeraria Tipo IV (clasificación de Kajava).
Imágenes nodulares con caracteres ganglionares en ambas regiones pectoaxilares.
No se cuenta con estudios previos para informe comparativo.
CONCLUSIÓN Y VALORACIÓN:
- Mamas con áreas densas.
- Opacidades nodulares de naturaleza a determinar en ambas mamas.
- Calcificaciones con caracteres benignos en ambas mamas.
- Imagen sugerente de mama axilar bilateral.
- BI-RADS ® 0 (según la ACR).
RECOMENDACIONES:
- Se sugiere ecografía mamaria para posterior recategorización.